Edad: 58 años
Motivo: Control
Historia familiar: Hermana(s)
Tratamiento hormonal: No
Última menstruación: hace 15 años
Número de hijos: 4

MAMOGRAFÍA DIGITAL BILATERAL CRÁNEO-CAUDAL Y MEDIO LATERAL OBLÍCUAS
NO SE OBSERVAN ALTERACIONES CUTÁNEAS NI DEL MAMELÓN.-
LAS MAMAS ESTÁN COMPUESTAS POR TEJIDO ADIPOSO CASI EN SU TOTALIDAD (TIPO A).-
EN LA INCIDENCIA MLO, REGIÓN SUPERIOR, PLANO MEDIO DE LA MAMA DERECHA, SE VISUALIZA UNA PEQUEÑA IMAGEN NODULAR REDONDEADA, ISODENSA, CIRCUNSCRIPTA, DE 3 MM DE DIÁMETRO, CON CARACTERES DE GANGLIO LINFÁTICO INTRAMAMARIO.-
NO SE OBSERVAN CALCIFICACIONES SOSPECHOSAS.-
IMÁGENES NODULARES CON CARACTERES GAGNLIONARES EN AMBAS REGIONES PECTOAXILARES.-
CONCLUSIÓN:
- IMAGEN NODULAR CON CARÁCTER DE GLI EN MAMA DERECHA.-
- BI-RADS 2 (Según la ACR).
RECOMENDACIONES:
- SE SUGIERE CONTROL ANUAL.-